Edad: 43 años
Motivo del estudio: Control
Historia familiar: No
Tratamiento hormonal: No
Última menstruación: este mes
Hijos: 0

MAMOGRAFÍA DIGITALIZADA BILATERAL CRÁNEO-CAUDAL Y MEDIO LATERAL OBLÍCUAS
No se observan alteraciones cutáneas ni del pezón.
Las mamas se presentan heterogéneamente densas que podría ocultar algunos nódulos pequeños (ACR tipo c).
En ambas mamas impresionan algunas opacidades nodulares ovaladas, isodensas y de márgenes oscurecidos, que miden entre 3 y 6 mm de diámetro mayor.
No se visualizan calcificaciones sospechosas de malignidad.
Imágenes nodulares con caracteres ganglionares en ambas regiones pectoaxilares.
No se cuenta con estudios previos para informe comparativo.
CONCLUSIÓN Y VALORACIÓN:
- Mamas con áreas densas.
- Opacidades nodulares de naturaleza a determinar en ambas mamas.
- BI-RADS ® 0 (según la ACR). Requerirá de estudio complementario.
RECOMENDACIONES:
- Se sugiere ecografía mamaria para posterior recategorización.